Edad: 54 años
Motivo: Nódulos en mama derecha
Antecedentes familiares: No
Tratamiento hormonal: No
Última menstruación: el mes pasado
Hijos: 4

MAMOGRAFÍA DIGITALIZADA BILATERAL CRÁNEO-CAUDAL Y MEDIO LATERAL OBLÍCUAS
No se observan alteraciones cutáneas ni del pezón.
Las mamas se presentan heterogéneamente densas que podría ocultar algunos nódulos pequeños (ACR tipo c).
En la mama derecha impresionan algunas opacidades nodulares ovaladas, isodensas y de márgenes oscurecidos, la de mayor tamaño se ubica en el CSE, plano medio y mide 15 mm de diámetro mayor, no descritas en mamografía anterior.
No se visualizan calcificaciones sospechosas de malignidad.
Se evidencian calcificaciones vasculares incipientes y puntiformes aisladas en ambas mamas.
Imágenes nodulares con caracteres ganglionares en ambas regiones pectoaxilares.
CONCLUSIÓN Y VALORACIÓN:
- Mamas con áreas densas.
- Calcificaciones con caracteres benignos en ambas mamas.
- Opacidades nodulares en la mama derecha, las cuales, según ecografía mamaria anterior, corresponderían a formaciones quísticas.
- BI-RADS ® 2 (según la ACR).
RECOMENDACIONES:
- Se sugiere correlación con ecografía mamaria actualizada y control mamográfico anual.